EDAD: 41 años
MOTIVO: Primer control mamográfico
ANTECEDENTES FAMILIARES: No
TERAPIA HORMONAL: ACI
ÚLTIMA MENSTRUACIÓN: este mes
HIJOS: 2

MAMOGRAFÍA DIGITALIZADA BILATERAL CRÁNEO-CAUDAL Y MEDIO LATERAL OBLÍCUAS
No se observan alteraciones cutáneas ni del pezón.
Las mamas se presentan heterogéneamente densas que podría ocultar algunos nódulos pequeños (ACR tipo c).
En el CSE, plano posterior de la mama derecha, y mejor delimitada en la incidencia MLO, llama la atención una opacidad nodular ovalada, hiperdensa y de margen indistinto, de aproximadamente 24 mm de diámetro mayor.
No se visualizan calcificaciones sospechosas de malignidad.
Las regiones pectoaxilares abarcadas se presentan libres.
No se cuenta con estudios previos para informe comparativo.
CONCLUSIÓN Y VALORACIÓN:
- Mamas con áreas densas.
- Opacidad nodular de naturaleza a determinar en la mama derecha.
- BI-RADS ® 0 (según la ACR). Requerirá de estudio complementario.
RECOMENDACIONES:
- Se sugiere ecografía mamaria para posterior recategorización.